Edad: 47 años
Indicación: Control
Antecedentes familiares: No
Tratamiento hormonal: ACI
FUM: el mes pasado
Hijos: 2
MAMOGRAFÍA DIGITALIZADA BILATERAL CRÁNEO-CAUDAL Y MEDIO LATERAL OBLÍCUAS
No se observan alteraciones cutáneas ni del pezón.
Las mamas se presentan heterogéneamente densas que podría ocultar algunos nódulos pequeños (ACR tipo c).
En el CSE, plano posterior de la mama derecha, se visualiza una imagen nodular ovalada, isodensa, circunscrita, de 5 mm de diámetro mayor, con caracteres de ganglio linfático intramamario.
No se observan calcificaciones sospechosas de malignidad.
Se evidencian calcificaciones puntiformes aisladas en ambas mamas.
Imágenes nodulares con caracteres ganglionares en la región pectoaxilar izquierda.
No se cuenta con estudios previos para informe comparativo.
CONCLUSIÓN Y VALORACIÓN:
- Mamas con áreas densas.
- Imagen nodular con carácter de GLI en la mama derecha.
- Calcificaciones con caracteres benignos en ambas mamas.
- BI-RADS ® 2 (según la ACR).
RECOMENDACIONES:
- Se sugiere correlación con ecografía mamaria debido al patrón mamográfico.